Edad: 44 años
Motivo: Control
Historia familiar: No
Terapia hormonal: No
Última menstruación: el mes pasado
Hijos: 4
MAMOGRAFÍA DIGITALIZADA BILATERAL CRÁNEO-CAUDAL Y MEDIO LATERAL OBLÍCUAS
No se observan alteraciones cutáneas ni del pezón.
Las mamas se presentan heterogéneamente densas en ambas regiones retroareolares, que podría ocultar algunos nódulos pequeños, el resto de las dos mamas se compone de sectores dispersos de densidad fibroglandular (ACR tipo c).
Se evidencian calcificaciones puntiformes aisladas en ambas mamas.
No se visualizan calcificaciones sospechosas de malignidad.
Las regiones pectoaxilares abarcadas, se presentan libres.
Sin cambios significativos con respecto a mamografía anterior.
IMPRESIÓN DIAGNÓSTICA Y VALORACIÓN:
- Mamas con áreas densas.
- Calcificaciones con caracteres benignos en ambas mamas.
- BI-RADS ® 2 (según la ACR).
RECOMENDACIONES:
- Se sugiere correlación con ecografía mamaria debido al patrón mamográfico y control mamográfico anual.